Edad: 68 años
Motivo: Control
Historia familiar: No
Tratamiento hormonal: No
Última menstruación: hace 14 años
Hijos: 1

MAMOGRAFÍA DIGITALIZADA BILATERAL CRÁNEO-CAUDAL Y MEDIO LATERAL OBLÍCUAS
No se observan alteraciones cutáneas ni del pezón.
Las mamas están compuestas por sectores dispersos de densidad fibroglandular (tipo b).
En ambas mamas se visualizan algunas opacidades nodulares ovaladas, isodensas y de márgenes oscurecidos, la de mejor delimitación y mayor tamaño se ubica en la unión de cuadrantes, plano medio de la mama derecha, y mide 11 mm de diámetro mayor, en probable relación a nódulo ya conocido (quiste sebáceo).
En ambas regiones retroareolares, impresionan algunas imágenes tubulares densas, que convergen hacia el pezón, compatibles con dilataciones ductales.
Se evidencian calcificaciones vasculares incipientes en ambas mamas y calcificaciones redondeadas en la mama derecha, algunos, ubicados en la unión de cuadrantes externos, plano medio, con tendencia a la agrupación, el cual requerirá de controles.
Imágenes nodulares con caracteres ganglionares en ambas regiones pectoaxilares.
CONCLUSIÓN:
- Bi-rads 0 (según la ACR). Requerirá de estudio complementario.
RECOMENDACIONES:
- Se sugiere ecografía mamaria para posterior recategorización.